Edad: 44 años
Motivo del estudio: Control
Antecedentes familiares: No
Tratamiento hormonal: No
FUM: este mes
Hijos: 2
MAMOGRAFÍA DIGITALIZADA BILATERAL CRÁNEO-CAUDAL Y MEDIO LATERAL OBLÍCUAS
No se observan alteraciones cutáneas ni del pezón.
Las mamas se presentan heterogéneamente densas que podría ocultar algunos nódulos pequeños (ACR tipo c).
En ambas mamas impresionan algunas áreas de asimetrías, de aspecto nodular, ya delimitadas en mamografía anterior, y las cuales requerirán de evaluación ecográfica complementaria.
Se evidencian calcificaciones puntiformes aisladas en ambas mamas.
No se visualizan calcificaciones sospechosas de malignidad.
Imágenes nodulares con caracteres ganglionares, en ambas regiones pectoaxilares.
CONCLUSIÓN Y VALORACIÓN:
- Mamas con áreas densas.
- Asimetrías nodulares bilaterales.
- Calcificaciones con caracteres benignos en ambas mamas.
- BI-RADS ® 0 (según la ACR). Requerirá de estudio complementario.
RECOMENDACIONES:
- Se sugiere correlación con ecografía mamaria para posterior recategorización.